Edad: 61 años
Motivo: Cx conservadora de mama derecha por Cancer
Historia familiar: Tía(s)
Terapia hormonal: No
Última menstruación: hace 17 años
Hijos: 4
MAMOGRAFÍA DIGITAL BILATERAL CRÁNEO-CAUDAL Y MEDIO LATERAL OBLÍCUAS
LAS MAMAS ESTÁN COMPUESTAS POR SECTORES DISPERSOS DE DENSIDAD FIBROGLANDULAR (TIPO B).
EN LA UNIÓN DE CUADRANTES SUPERIORES DE LA MAMA DERECHA, SE VISUALIZA RETRACCIÓN CUTÁNEA CON UN ÁREA DE LIGERA DISTORSIÓN DE LA ARQUITECTURA PARENQUIMATOSA A ESE NIVEL, A CORRELACIONAR CON ANTECEDENTE QUIRÚRGICO DE LA PACIENTE.
SE OBSERVAN CALCIFICACIONES VASCULARES INCIPIENTES Y PUNTIFORMES AISLADAS EN AMBAS MAMAS.
IMÁGENES NODULARES CON CARACTERES GANGLIONARES EN AMBAS REGIONES PECTOAXILARES.
CONCLUSIÓN:
- ÁREA DE DISTORSIÓN PARENQUIMATOSA EN MAMA DERECHA, EN PROBABLE RELACIÓN A CAMBIOS POSQUIRÚRGICOS.
- CALCIFICACIONES CON CARACTERES BENIGNOS EN AMBAS MAMAS.
- BI-RADS 2 (Según la ACR).
RECOMENDACIONES:
- SE SUGIERE CORRELACIÓN CON ECOGRAFÍA MAMARIA Y CONTROLES HABITUALES.